EDAD: 61 años
INDICACIÓN: Control
ANTECEDENTES FAMILIARES: Prima(s)
TRATAMIENTO HORMONAL: No
ÚLTIMA MENSTRUACIÓN: hace 6 años
NÚMERO DE HIJOS: 3
MAMOGRAFÍA DIGITAL BILATERAL CRÁNEO-CAUDAL Y MEDIO LATERAL OBLÍCUAS
NO SE OBSERVAN ALTERACIONES CUTÁNEAS NI DEL MAMELÓN.
LAS MAMAS ESTÁN COMPUESTAS POR SECTORES DISPERSOS DE DENSIDAD FIBROGLANDULAR, OBSERVÁNDOSE MAYOR CONFLUENCIA ESTROMAL EN AMBAS REGIONES RETROAREOLARES (MAMAS TIPO B).
NO SE OBSERVAN CALCIFICACIONES SOSPECHOSAS.
SE VISUALIZAN CALCIFICACIONES PUNTIFORMES AISLADAS EN AMBAS MAMAS.
IMÁGENES NODULARES VISUALIZADOS CON CARACTERES GANGLIONARES EN AMBAS REGIONES PECTOAXILARES, LA DEL LADO IZQUIERDO VISUALIZADO PARCIALMENTE.
SIN CAMBIOS SIGNIFICATIVOS CON RESPECTO A MAMOGRAFÍAS ANTERIORES REALIZADAS EN EL 2019 Y 2021 EN ESTE MISMO SERVICIO.
CONCLUSIÓN:
- CALCIFICACIONES CON CARACTERES BENIGNOS EN AMBAS MAMAS.
- BI-RADS 2 (Según la ACR).
RECOMENDACIONES:
- SE SUGIERE CORRELACIÓN CON ECOGRAFÍA MAMARIA Y CONTROL MAMOGRÁFICO ANUAL.